Edad: 53 años
Motivo del estudio: Mastalgia izquierda - Control
Historia familiar: No
Terapia hormonal: No
Última menstruación: hace 3 años
Número de hijos: 2
MAMOGRAFÍA DIGITAL BILATERAL CRÁNEO-CAUDAL Y MEDIO LATERAL OBLÍCUAS
NO SE OBSERVAN ALTERACIONES CUTÁNEAS NI DEL MAMELÓN.
LAS MAMAS ESTÁN COMPUESTAS POR SECTORES DISPERSOS DE DENSIDAD FIBROGLANDULAR (MAMAS TIPO B).
EN LA UNIÓN DE CUADRANTES SUPERIORES DE LA MAMA DERECHA IMPRESIONAN AL MENOS DOS IMÁGENES NODULARES OVALADAS, ISODENSAS, UNA DE ELLAS EN EL PLANO MEDIO, CIRCSUNCRITA, DE 8 MM Y LA OTRA EN EL PLANO ANTERIOR, DE MÁRGENES OSCURECIDOS, DE 7 MM DE DIÁMETRO MAYOR, LAS CUALES REQUERIRÁN DE EVALUACIÓN ECOGRÁFICA COMPLEMENTARIA.
NO SE OBSERVAN CALCIFICACIONES SOSPECHOSAS.
SE EVIDENCIAN CALCIFICACIONES PUNTIFORMES AISLADAS EN AMBAS MAMAS.
IMÁGENES NODULARES CON CARACTERES GANGLIONARES EN AMBAS REGIONES PECTOAXILARES.
SIN CAMBIOS SIGNIFICATIVOS CON RESPECTO A MAMOGRAFÍA ANTERIOR REALIZADA EL 10-02-20.
CONCLUSIÓN:
- IMÁGENES NODULARES DE NATURALEZA A DETERMINAR EN MAMA DERECHA.
- CALCIFICACIONES CON CARACTERES BENIGNOS EN AMBAS MAMAS.
ECOGRAFÍA MAMARIA REALIZADA EN FECHA 26-08-20 INFORMA QUISTE SIMPLE EN LA MAMA DERECHA.
- BI-RADS 2 (Según la ACR).
RECOMENDACIONES:
- SE SUGIERE CORRELACIÓN CON ECOGRAFÍA MAMARIA ACTUALIZADA.